EDAD: 71 años
MOTIVO: Control
ANTECEDENTES FAMILIARES: No
TERAPIA HORMONAL: No
FUM: hace 32 años
NÚMERO DE HIJOS: 2
MAMOGRAFÍA DIGITALIZADA BILATERAL CRÁNEO-CAUDAL Y MEDIO LATERAL OBLÍCUAS
No se observan alteraciones cutáneas ni del pezón.
Las mamas están compuestas por tejido adiposo casi en su totalidad (ACR tipo a).
En el CSE, plano medio de la mama derecha, se visualiza una opacidad nodular ovalada, isodensa, circunscrita, de 9 mm de diámetro mayor.
No se visualizan calcificaciones sospechosas.
Se evidencian calcificaciones vasculares y anulares en ambas mamas.
Imágenes nodulares con caracteres ganglionares en ambas regiones pectoaxilares.
CONCLUSIÓN:
- Opacidad nodular de naturaleza a determinar en la mama derecha.
- Calcificaciones con caracteres benignos en ambas mamas.
- BI-RADS ® 0 (según la ACR).
RECOMENDACIONES:
- Se sugiere ecografía mamaria para posterior recategorización.